Edad: 67 años
Indicación: Control
Antecedentes familiares: Madre
Terapia hormonal: No
Última menstruación: hace 21 años
Hijos: 2

MAMOGRAFÍA DIGITAL BILATERAL CRÁNEO-CAUDAL Y MEDIO LATERAL OBLÍCUAS
No se observan alteraciones cutáneas ni del pezón.
Las mamas están compuestas por sectores dispersos de densidad fibroglandular, observándose mayor confluencia estromal en ambas regiones retroareolares (ACR tipo b).
No se logra apreciar nódulos, asimetrías ni distorsión de la arquitectura parenquimatosa.
No se visualizan calcificaciones sospechosas de malignidad.
Se evidencian calcificaciones vasculares incipientes en ambas mamas.
Imágenes nodulares con caracteres ganglionares, en ambas regiones pectoaxilares.
No se cuenta con estudios anteriores para informe comparativo.
IMPRESIÓN DIAGNÓSTICA Y VALORACIÓN:
- Calcificaciones con caracteres benignos en ambas mamas.
- BI-RADS ® 2 (según la ACR).
RECOMENDACIONES:
- Se sugiere control anual.